Edad: 43 años
Motivo del estudio: Control
Antecedentes familiares: No
Terapia hormonal: ACO
Última menstruación: hace 1 año
Hijos: 3
MAMOGRAFÍA DIGITALIZADA BILATERAL CRÁNEO-CAUDAL Y MEDIO LATERAL OBLÍCUAS
No se observan alteraciones cutáneas ni del pezón.
Las mamas se presentan heterogéneamente densas que podría ocultar algunos nódulos pequeños (ACR tipo c).
En el CSE, plano posterior de la mama derecha, impresiona un área de asimetría focal, no descrita en mamografía anterior y la cual podría corresponder a una superposición estromal.
No se visualizan calcificaciones sospechosas de malignidad.
Imagen nodular visualizado parcialmente, con carácter ganglionar, en la región pectoaxilar derecha.
Ecografía mamaria previa informa mamas ecográficamente normales.
CONCLUSIÓN Y VALORACIÓN:
- Mamas con áreas densas.
- Área de asimetría focal en mama derecha, sin traducción ecográfica.
- BI-RADS ® 2 (según la ACR).
RECOMENDACIONES:
- Se sugiere control anual.